Edad: 42 años
Motivo: Control
Historia familiar: No
Tratamiento hormonal: ACI
FUM: el mes pasado
Hijos: 1
MAMOGRAFÍA DIGITAL BILATERAL CRÁNEO-CAUDAL Y MEDIO LATERAL OBLÍCUAS
NO SE OBSERVAN ALTERACIONES CUTÁNEAS NI DEL MAMELÓN.
LAS MAMAS SE PRESENTAN HETEROGÉNEAMENTE DENSAS QUE PODRÍA OCULTAR ALGUNOS NÓDULOS PEQUEÑOS (MAMAS TIPO C).
EN AMBAS MAMAS IMPRESIONAN ALGUNAS OPACIDADES NODULARES OVALADAS, ISODENSAS Y DE MÁRGENES OSCURECIDOS, LA DE MEJOR DELIMITACIÓN SE UBICA EN EL CII, PLANO MEDIO DE LA MAMA IZQUIERDA, Y MIDE 10 MM DE DIÁMETRO MAYOR.
NO SE OBSERVAN CALCIFICACIONES SOSPECHOSAS.
IMAGEN NODULAR VISUALIZADA PARCIALMENTE, CON CARÁCTER GANGLIONAR, EN LA REGIÓN PECTOAXILAR IZQUIERDA.
CONCLUSIÓN:
- MAMAS CON ÁREAS DENSAS.
- OPACIDADES NODULARES DE NATURALEZA A DETERMINAR EM AMBAS MAMAS.
- BI-RADS 0 (Según la ACR). Requerirá de estudio complementario.
RECOMENDACIONES:
- SE SUGIERE ECOGRAFÍA MAMARIA PARA POSTERIOR RECATEGORIZACIÓN.